Edad: 56 años
Motivo: Control
Historia familiar: No
Terapia hormonal: T4
Última menstruación: hace 4 años
Hijos: 4

MAMOGRAFÍA DIGITAL BILATERAL CRÁNEO-CAUDAL Y MEDIO LATERAL OBLÍCUAS
NO SE OBSERVAN ALTERACIONES CUTÁNEAS NI DEL MAMELÓN.
LAS MAMAS ESTÁN COMPUESTAS POR SECTORES DISPERSOS DE DENSIDAD FIBROGLANDULAR (TIPO B).
NO SE OBSERVAN CALCIFICACIONES SOSPECHOSAS.
SE VISUALIZAN CALCIFICACIONES VASCULARES INCIPIENTES EN AMBAS MAMAS.
IMAGEN NODULAR CON CARÁCTER GANGLIONAR EN LA REGIÓN PECTOAXILAR IZQUIERDA.
CONCLUSIÓN:
- CALCIFICACIONES CON CARACTERES BENIGNOS EN AMBAS MAMAS.
- BI-RADS 2 (Según la ACR).
RECOMENDACIONES:
- SE SUGIERE CORRELACIÓN CON ECOGRAFÍA MAMARIA Y CONTROL ANUAL.